Edad: 48 años
Motivo del estudio: Control
Antecedentes familiares: No
Tratamiento hormonal: No
Última menstruación: hace 1 año
Hijos: 1

MAMOGRAFÍA DIGITALIZADA BILATERAL CRÁNEO-CAUDAL Y MEDIO LATERAL OBLÍCUAS
No se observan alteraciones cutáneas ni del pezón.
Las mamas están compuestas por sectores dispersos de densidad fibroglandular (mamas tipo b).
No se observan calcificaciones sospechosas.
Las regiones pectoaxilares abarcadas se presentan libres.
Sin cambios significativos con respecto a mamografía anterior.
CONCLUSIÓN:
- Mamografía dentro de los parámetros normales para la edad de la paciente.
- Bi-rads 1 (según la ACR).
RECOMENDACIONES:
- Se sugiere control anual.